EDAD: 52 años
INDICACIÓN: Control
HISTORIA FAMILIAR: No
TRATAMIENTO HORMONAL: No
ÚLTIMA MENSTRUACIÓN: hace 2 años
NÚMERO DE HIJOS: 3
MAMOGRAFÍA DIGITALIZADA BILATERAL CRÁNEO-CAUDAL Y MEDIO LATERAL OBLÍCUAS
No se observan alteraciones cutáneas ni del pezón.
Las mamas se presentan heterogéneamente densas que podría ocultar algunos nódulos pequeños, observándose mayor confluencia estromal en ambos cuadrantes superoexternos (mamas tipo c).
No se observan calcificaciones sospechosas.
Se visualizan calcificaciones puntiformes aisladas en ambas mamas.
En ambas regiones pectoaxilares impresiona estroma mamario escaso, compatible con mama supernumeraria Tipo IV (clasificación de Kajava).
Imágenes nodulares con caracteres ganglionares en ambas regiones pectoaxilares.
Sin cambios significativos con respecto a mamografía anterior.
CONCLUSIÓN:
- Mamas con áreas densas.
- Calcificaciones con caracteres benignos en ambas mamas.
- Imagen sugerente de mama axilar bilateral.
- Bi-rads 2 (según la ACR).
RECOMENDACIONES:
- Se sugiere correlación con ecografía mamaria debido al patrón mamográfico y control mamográfico anual.